EDAD: 48 años
MOTIVO DEL ESTUDIO: Primer control mamográfico
HISTORIA FAMILIAR: No
TRATAMIENTO HORMONAL: No
ÚLTIMA MENSTRUACIÓN: hace 2 meses
HIJOS: 1

MAMOGRAFÍA DIGITALIZADA BILATERAL CRÁNEO-CAUDAL Y MEDIO LATERAL OBLÍCUAS
NO SE OBSERVAN ALTERACIONES CUTÁNEAS NI DEL PEZÓN.
LAS MAMAS ESTÁN COMPUESTAS POR SECTORES DISPERSOS DE DENSIDAD FIBROGLANDULAR, OBSERVÁNDOSE MAYOR CONFLUENCIA ESTROMAL EN AMBAS REGIONES RETROAREOLARES (MAMAS TIPO B).
NO SE OBSERVAN CALCIFICACIONES SOSPECHOSAS.
LAS REGIONES PECTOAXILARES ABARCADAS SE PRESENTAN LIBRES.
CONCLUSIÓN:
- MAMOGRAFÍA DENTRO DE LOS PARÁMETROS NORMALES PARA LA EDAD DE LA PACIENTE.
- BI-RADS 1 (Según la ACR).
RECOMENDACIONES:
- SE SUGIERE CORRELACIÓN CON ECOGRAFÍA MAMARIA Y CONTROL MAMOGRÁFICO ANUAL.